Edad: 44 años
Indicación: Control
Antecedentes familiares: Tía(s)
Tratamiento hormonal: No
Última menstruación: el mes pasado
Número de hijos: 1

MAMOGRAFÍA DIGITAL BILATERAL CRÁNEO-CAUDAL Y MEDIO LATERAL OBLÍCUAS
NO SE OBSERVAN ALTERACIONES CUTÁNEAS NI DEL MAMELÓN.-
LAS MAMAS ESTÁN COMPUESTAS POR TEJIDO ADIPOSO CASI EN SU TOTALIDAD (TIPO A).-
NO SE OBSERVAN CALCIFICACIONES SOSPECHOSAS.-
SE EVIDENCIA UNA CALCIFICACIÓN LINEAL GRUESA AISLADA EN LA MAMA IZQUIERDA.-
IMÁGENES NODULARES CON CARACTERES GAGNLIONARES, EN LA REGIÓN PECTOAXILAR IZQUIERDA.-
CONCLUSIÓN:
- CALCIFICACIÓN CON CARÁCTER BENIGNO EN LA MAMA IZQUIERDA.-
- BI-RADS 2 (Según la ACR).-
RECOMENDACIONES:
- SE SUGIERE CORRELACIÓN CON ECOGRAFÍA MAMARIA Y CONTROLES SEGÚN CRITERIO DEL MÉDICO TRATANTE.